Edad: 64 años
Motivo: Mastectomía derecha por Cancer
Historia familiar: Hermana(s)
Terapia hormonal: No
FUM: hace 16 años
Número de hijos: 1
MAMOGRAFÍA DIGITALIZADA IZQUIERDA CRÁNEO-CAUDAL, MEDIO LATERAL OBLÍCUA Y LATERAL ESTRICTA
No se observan alteraciones cutáneas ni del pezón.
La mama se presenta heterogéneamente densa, lo que podría ocultar algunos nódulos pequeños (ACR tipo c).
No se observan calcificaciones sospechosas.
Se visualizan calcificaciones vasculares incipientes y puntiformes aisladas.
La región pectoaxilar abarcada se presenta libre.
Sin cambios significativos con respecto a mamografía anterior.
Ecografía mamaria previa informa estudio sin hallazgos patológicos.
CONCLUSIÓN:
- Mama con áreas densas.
- Calcificaciones con caracteres benignos.
- Bi-rads 2 (según la ACR).
RECOMENDACIONES:
- Se sugiere control anual.